Edad: 63 años
Indicación: Implante mamario
Antecedentes familiares: Madre
Terapia hormonal: T4
FUM: hace 24 años
Hijos: 2

MAMOGRAFÍA DIGITAL BILATERAL CRÁNEO-CAUDAL Y MEDIO LATERAL OBLÍCUAS E INCIDENCIAS DE EKLUND
Mamas con prótesis de ubicación retropectoral.
Las mamas están compuestas por tejido adiposo casi en su totalidad (mamas tipo a).
Los implantes se presentan íntegros, sin deformaciones ni desplazamientos.
No se evidencian calcificaciones sospechosas.
Se visualizan calcificaciones puntiformes aisladas en ambas mamas.
Las regiones pectoaxilares abarcadas se presentan libres.
CONCLUSIÓN:
-   MAMAS CON PROTESIS.
-   CALCIFICACIONES CON CARACTERES BENIGNOS EN AMBAS MAMAS.
-  BI-RADS 2 (Según la ACR).
RECOMENDACIONES:
- SUERIMOS CORRELACIÓN CON ECOGRAFÍA MAMARIA Y CONTROLES HABITUALES.